Edad: 82 años
Motivo del estudio: Control
Antecedentes familiares: No
Terapia hormonal: No
FUM: hace 34 años
Número de hijos: 5
MAMOGRAFÍA DIGITAL BILATERAL CRÁNEO-CAUDAL Y MEDIO LATERAL OBLÍCUAS
NO SE OBSERVAN ALTERACIONES CUTÁNEAS NI DEL MAMELÓN.
LAS MAMAS ESTÁN COMPUESTAS POR TEJIDO ADIPOSO CASI EN SU TOTALIDAD (MAMAS TIPO A).
NO SE OBSERVAN CALCIFICACIONES SOSPECHOSAS.
SE EVIDENCIAN CALCIFICACIONES VASCULARES EN AMBAS MAMAS.
IMAGEN NODULAR CON CARÁCTER GANGLIONAR EN LA REGIÓN PECTOAXILAR IZQUIERDA.
CONCLUSIÓN:
- CALCIFICACIONES CON CARACTERES BENIGNOS EN AMBAS MAMAS.
- BI-RADS 2 (Según la ACR).
RECOMENDACIONES:
- SE SUGIERE CONTROL MAMOGRÁFICO ANUAL.